Edad: 63 años
Indicación: Control
Historia familiar: No
Tratamiento hormonal: No
Última menstruación: hace 21 años
Hijos: 3

MAMOGRAFÍA DIGITALIZADA BILATERAL CRÁNEO-CAUDAL Y MEDIO LATERAL OBLÍCUAS
No se observan alteraciones cutáneas ni del pezón.
Las mamas están compuestas por sectores dispersos de densidad fibroglandular (ACR tipo b).
No se logra apreciar nódulos, asimetrías ni distorsión de la arquitectura parenquimatosa.
No se visualizan calcificaciones sospechosas de malignidad.
Se evidencian calcificaciones anulares difusas en ambas mamas.
Imágenes nodulares con caracteres ganglionares en ambas regiones pectoaxilares.
Ecografía mamaria practicada en el día de hoy informa mamas ecográficamente normales.
CONCLUSIÓN Y VALORACIÓN:
- Calcificaciones con caracteres benignos en ambas mamas.
- BI-RADS ® 2 (según la ACR).
RECOMENDACIONES:
- Se sugiere control anual.